Edad: 64 años
Motivo del estudio: Control
Historia familiar: No
Tratamiento hormonal: No
Última menstruación: hace 19 años
Hijos: 1
MAMOGRAFÍA DIGITAL BILATERAL CRÁNEO-CAUDAL Y MEDIO LATERAL OBLÍCUAS
NO SE OBSERVAN ALTERACIONES CUTÁNEAS NI DEL MAMELÓN.
LAS MAMAS ESTÁN COMPUESTAS POR TEJIDO ADIPOSO CASI EN SU TOTALIDAD (TIPO A).
EN LA MAMA DERECHA SE VISUALIZAN ALGUNAS IMÁGENES NODULARES OVALADAS, ISODENSAS, CIRUSNCRITAS, QUE MIDEN ENTRE 3 Y 5 MM DE DIÁMETRO MAYOR, LAS CUALES REQUERIRÁN DE EVALUACIÓN ECOGRÁFICA COMPLEMENTARIA.
NO SE OBSERVAN CALCIFICACIONES SOSPECHOSAS.
SE EVIDENCIAN CALCIFICACIONES PUNTIFORMES AISLADAS EN AMBAS MAMAS Y CALCIFICACIONES GROSERAS EN LA MAMA DERECHA.
IMÁGENES NODULARES CON CARACTERES GANGLIONARES EN AMBAS REGIONES PECTOAXILARES.
SIN CAMBIOS SIGNIFICATIVOS CON RESPECTO A MAMOGRAFÍA ANTERIOR REALIZADA EN FECHA 07-07-20 EN ESTE MISMO SERVICIO.
CONCLUSIÓN:
- IMÁGENES NODULARES DE NATURALEZA A DETERMINAR EN MAMA DERECHA.
- CALCIFICACIONES CON CARACTERES BENIGNOS EN AMBAS MAMAS.
- BI-RADS 0 (Según la ACR). Requerirá de estudio complementario.
RECOMENDACIONES:
- SE SUGIERE ECOGRAFÍA MAMARIA PARA POSTERIOR RECATEGORIZACIÓN.